Edad: 56 años
Motivo del estudio: Control
Historia familiar: Prima(s)
Terapia hormonal: No
FUM: hace 7 meses
Número de hijos: 0
MAMOGRAFÍA DIGITAL BILATERAL CRÁNEO-CAUDAL Y MEDIO LATERAL OBLÍCUAS
NO SE OBSERVAN ALTERACIONES CUTÁNEAS NI DEL MAMELÓN.-
LAS MAMAS ESTÁN COMPUESTAS POR SECTORES DISPERSOS DE DENSIDAD FIBROGLANDULAR (MAMAS TIPO A).-
NO SE OBSERVAN CALCIFICACIONES SOSPECHOSAS.-
SE VISUALIZAN CALCIFICACIONES PUNTIFORMES AISLADAS EN AMBAS MAMAS.-
IMÁGENES NODULARES CON CARACTERES GANGLIONARES, DE ASPECTO HABITUAL, EN LA REGIÓN PECTOAXILAR DERECHA.-
CONCLUSIÓN:
- CALCIFICACIONES CON CARACTERES BENIGNOS EN AMBAS MAMAS.-
- BI-RADS 2 (Según la ACR).-
RECOMENDACIONES:
- SE SUGIERE CONTROL ANUAL.